Edad: 50 años
Motivo: Cirugía conservadora de mama izquierda por Cancer hace 4 años
Antecedentes familiares: Hermana(s)
Terapia hormonal: Anastrazol
FUM: hace 3 años
Hijos: 2
MAMOGRAFÍA DIGITALIZADA BILATERAL CRÁNEO-CAUDAL Y MEDIO LATERAL OBLÍCUAS
Las mamas están compuestas por sectores dispersos de densidad fibroglandular (mamas tipo b).
En la unión de cuadrantes superiores de la mama izquierda, se visualiza retracción cutánea, con distorsión de la arquitectura parenquimatosa, asociada a clips quirúrgicos, a correlacionar con antecedente quirúrgico de la paciente.
No se observan calcificaciones sospechosas.
Se evidencian calcificaciones puntiformes aisladas en ambas mamas.
Imágenes nodulares con caracteres ganglionares en la región pectoaxilar derecha. Retracción cutánea en región pectoaxilar izquierda, sin imágenes ganglionares.
Sin cambios significativos con respecto a mamografías anteriores.
CONCLUSIÓN:
- Área de distorsión parenquimatosa en mama izquierda, en probable relación a cambios posquirúrgicos.
- Calcificaciones con caracteres benignos en ambas mamas.
- Bi-rads 2 (según la ACR).
RECOMENDACIONES:
- Se sugiere control anual.